Edad: 71 años
Motivo: Control
Antecedentes familiares: Madre
Tratamiento hormonal: No
FUM: hace 31 años

MAMOGRAFÍA DIGITALIZADA BILATERAL CRÁNEO-CAUDAL Y MEDIO LATERAL OBLÍCUAS
No se observan alteraciones cutáneas ni del pezón.
Las mamas están compuestas por tejido adiposo casi en su totalidad (ACR tipo a).
Se evidencian calcificaciones vasculares y anulares en ambas mamas.
No se visualizan calcificaciones sospechosas de malignidad.
Imágenes nodulares con caracteres ganglionares, en ambas regiones pectoaxilares.
No se cuenta con estudios previos para informe comparativo.
IMPRESIÓN DIAGNÓSTICA Y VALORACIÓN:
- Calcificaciones con caracteres benignos en ambas mamas.
- BI-RADS ® 2 (según la ACR).
RECOMENDACIONES:
- Se sugiere control mamográfico anual.